Edad: 60 años
Motivo: Control
Historia familiar: No
Terapia hormonal: T4
Última menstruación: hace 12 años
Número de hijos: 2
MAMOGRAFÍA DIGITAL BILATERAL CRÁNEO-CAUDAL Y MEDIO LATERAL OBLÍCUAS
NO SE OBSERVAN ALTERACIONES CUTÁNEAS NI DEL MAMELÓN.
LAS MAMAS SE PRESENTAN HETEROGÉNEAMENTE DENSAS QUE PODRÍA OCULTAR ALGUNOS NÓDULOS PEQUEÑOS (MAMAS TIPO C).
EN AMBAS MAMAS IMPRESIONAN ALGUNAS OPACIDADES NODULARES OVALADAS, ISODENSAS, CIRCUNSCRITAS, QUE MIDEN ENTRE 3 Y 6 MM DE DIÁMETRO MAYOR.
NO SE OBSERVAN CALCIFICACIONES SOSPECHOSAS.
SE EVIDENCIAN CALCIFICACIONES VASCULARES INCIPIENTES Y REDONDEADAS DIFUSAS EN AMBAS MAMAS.
IMÁGENES NODULARES CON CARACTERES GANGLIONARES EN LA REGIÓN PECTOAXILAR DERECHA.
AMBAS REGIONES PECTOAXILARES LIGERAMENTE PROMINENTES, A EXPENSAS DE TEJIDO ADIPOSO.
EN ESTUDIO ACTUAL IMPRESIONAN ALGUNAS OPACIDADES NODULARES EN AMBAS MAMAS, NO DELIMITADAS EN MAMOGRAFÍA ANTERIOR REALIZADA EN FECHA 28-01-19 EN OTRO SERVICIO.
CONCLUSIÓN:
- MAMAS CON ÁREAS DENSAS.
- OPACIDADES NODULARES DE NATURALEZA A DETERMINAR EN AMBAS MAMAS.
- CALCIFICACIONES CON CARACTERES BENIGNOS EN AMBAS MAMAS.
ECOGRAFÍA MAMARIA PRACTICADA EN FECHA 21-02-19 INFORMA ESTUDIO SIN HALLAZGOS PATOLÓGICOS. BI-RADS 2 (Según la ACR).
RECOMENDACIONES:
- SE SUGIERE CORREALCIÓN CON ECOGRAFÍA MAMARIA ACTUALIZADA Y CONTROL MAMOGRÁFICO ANUAL.